Edad: 67 años
Indicación: Control
Antecedentes familiares: Madre
Tratamiento hormonal: No
Última menstruación: hace 13 años
Hijos: 1

MAMOGRAFÍA DIGITALIZADA BILATERAL CRÁNEO-CAUDAL Y MEDIO LATERAL OBLÍCUAS
No se observan alteraciones cutáneas ni del pezón.
Las mamas se presentan heterogéneamente densas que podrían ocultar algunos nódulos pequeños (ACR tipo c).
En ambas mamas impresionan áreas de asimetrías, de aspecto nodular, las cuales requerirán de evaluación complementaria.
Se evidencian calcificaciones vasculares incipientes y puntiformes aisladas en ambas mamas.
No se visualizan calcificaciones sospechosas de malignidad.
Las regiones pectoaxilares fueron escasamente abarcadas y se presentan libres.
No se cuenta con estudios anteriores para informe comparativo.
CONCLUSIÓN Y VALORACIÓN:
- Mamas con áreas densas.
- Asimetrías nodulares bilaterales.
- Calcificaciones con caracteres benignos en ambas mamas.
- BI-RADS ® 0 (según la ACR). Requerirá de estudio complementario.
RECOMENDACIONES:
- Se sugiere ecografía mamaria para posterior recategorización.